Edad: 46 años
Motivo del estudio: Control
Historia familiar: No
Terapia hormonal: Si
FUM: este mes
Número de hijos: 2

MAMOGRAFÍA DIGITALIZADA BILATERAL CRÁNEO-CAUDAL Y MEDIO LATERAL OBLÍCUAS
No se observan alteraciones cutáneas ni del pezón.
Las mamas son muy densas, lo que disminuye la sensibilidad mamográfica (ACR tipo d).
No se visualizan calcificaciones sospechosas de malignidad.
Se evidencian calcificaciones puntiformes aisladas en ambas mamas y una anular en la mama derecha.
Imagen nodular con carácter ganglionar en la región pectoaxilar izquierda.
Sin cambios significativos con respecto a mamografía anterior.
CONCLUSIÓN Y VALORACIÓN:
- Mamas densas.
- Calcificaciones con caracteres benignos en ambas mamas.
Ecografía mamaria previa informa quistes simples y dilataciones ductales en ambas mamas. BI-RADS ® 2 (según la ACR).
RECOMENDACIONES:
- Se sugiere control anual.